Edad: 48 años
Indicación: Control
Antecedentes familiares: No
Terapia hormonal: Si
Hijos: 2

MAMOGRAFÍA DIGITALIZADA BILATERAL CRÁNEO-CAUDAL Y MEDIO LATERAL OBLÍCUAS
No se observan alteraciones cutáneas ni del pezón.
Las mamas se presentan heterogéneamente densas que podría ocultar algunos nódulos pequeños (ACR tipo c).
Se evidencian calcificaciones puntiformes aisladas en ambas mamas.
No se visualizan calcificaciones sospechosas de malignidad.
Imágenes nodulares con caracteres ganglionares, en ambas regiones pectoaxilares.
No se cuenta con estudios previos para informe comparativo.
IMPRESIÓN DIAGNOSTICA Y VALORACIÓN:
- Mamas con áreas densas.
- Calcificaciones con caracteres benignos en ambas mamas.
- BI-RADS ® 2 (según la ACR).
RECOMENDACIONES:
- Se sugiere correlación con ecografía mamaria debido al patrón mamográfico y control mamográfico anual.